Edad: 42 años
Indicación: Control
Historia familiar: Madre
Terapia hormonal: No
FUM: el mes pasado
Hijos: 1
MAMOGRAFÍA DIGITAL BILATERAL CRÁNEO-CAUDAL Y MEDIO LATERAL OBLÍCUAS
NO SE OBSERVAN ALTERACIONES CUTÁNEAS NI DEL MAMELÓN.
LAS MAMAS SE PRESENTAN HETEROGÉNEAMENTE DENSAS QUE PODRÍA OCULTAR ALGUNOS NÓDULOS PEQUEÑOS (MAMAS TIPO C).
EN AMBAS MAMAS IMPRESIONAN ALGUNAS OPACIDADES NODULARES OVALADAS, ISODENSAS Y DE MÁRGENES OSCURECIDOS, QUE MIDEN ENTRE 4 Y 8 MM DE DIÁMETRO MAYOR.
NO SE OBSERVAN CALCIFICACIONES SOSPECHOSAS.
IMÁGENES NODULARES CON CARACTERES GANGLIONARES EN AMBAS REGIONES PECTOAXILARES.
EN ESTUDIO ACTUAL IMPRESIONAN ALGUNAS OPACIDADES NODULARES EN AMBAS MAMAS, NO DELIMITADAS EN MAMOGRAFÍA ANTERIOR DE FECHA 05-11-19.
CONCLUSIÓN:
- MAMAS CON ÁREAS DENSAS.
- OPACIDADES NODULARES DE NATURALEZA A DETERMINAR EN AMBAS MAMAS.
- BI-RADS 0 (Según la ACR). Requerirá de estudio complementario.
RECOMENDACIONES:
- SE SUGIERE ECOGRAFÍA MAMARIA PARA POSTERIOR RECATEGORIZACIÓN.